Edad: 62 años
Indicación: Control
Historia familiar: No
Tratamiento hormonal: No
Última menstruación: hace 14 años
Número de hijos: 3

MAMOGRAFÍA DIGITALIZADA BILATERAL CRÁNEO-CAUDAL Y MEDIO LATERAL OBLÍCUAS
No se observan alteraciones cutáneas ni del pezón.
Las mamas están compuestas por sectores dispersos de densidad fibroglandular (ACR tipo b).
En la unión de cuadrantes, plano medio de la mama derecha, impresiona una opacidad nodular ovalada, isodensa y de márgenes oscurecidos, de 6 mm de diámetro mayor, ya delimitada en mamografía anterior.
No se visualizan calcificaciones sospechosas de malignidad.
No se evidencian calcificaciones vasculares incipientes y calcificaciones puntiformes aisladas en ambas mamas.
Imágenes nodulares visualizados parcialmente, con caracteres ganglionares, en ambas regiones pectoaxilares.
CONCLUSIÓN Y VALORACIÓN:
- Opacidad nodular de naturaleza a determinar en la mama derecha.
- Calcificaciones con caracteres benignos en ambas mamas.
- BI-RADS ® 0 (según la ACR).
RECOMENDACIONES:
- Se sugiere correlación con ecografía mamaria para posterior recategorización.